Edad: 65 años
Motivo: Primer control mamográfico
Historia familiar: No
Terapia hormonal: No

MAMOGRAFÍA DIGITALIZADA BILATERAL CRÁNEO-CAUDAL Y MEDIO LATERAL OBLÍCUAS
No se observan alteraciones cutáneas ni del pezón.
Las mamas están compuestas por tejido adiposo casi en su totalidad (ACR tipo a).
En la unión de cuadrantes externos, plano medio de la mama izquierda, se visualiza una imagen nodular ovalada, isodensa, circunscripta, de 6 mm de diámetro mayor, con caracteres de ganglio linfático intramamario.
Se evidencian calcificaciones vasculares en ambas mamas.
No se observan calcificaciones sospechosas de malignidad.
Imágenes nodulares con caracteres ganglionares en ambas regiones pectoaxilares, los del lado izquierdo parcialmente visualizados.
No se cuenta con estudios previos para informe comparativo.
CONCLUSIÓN:
- Imagen nodular con carácter de GLI en mama izquierda.
- Calcificaciones con caracteres benignos en ambas mamas.
- BI-RADS ® 2 (según la ACR).
RECOMENDACIONES:
- Se sugiere control anual.